Edad: 67 años
Motivo del estudio: Primer control mamográfico
Historia familiar: No
Terapia hormonal: No
Última menstruación: hace 17 años
Hijos: 0
MAMOGRAFÍA DIGITALIZADA BILATERAL CRÁNEO-CAUDAL Y MEDIO LATERAL OBLÍCUAS
No se observan alteraciones cutáneas ni del pezón.
Las mamas están compuestas por tejido adiposo casi en su totalidad (ACR tipo a).
En la región retroareolar de la mama izquierda, se visualiza una imagen nodular ovalada, hiperdensa, circunscrita, de 14 mm de diámetro mayor.
No se visualizan calcificaciones sospechosas de malignidad.
Las regiones pectoaxilares abarcadas se presentan libres.
No se cuenta con estudios previos para informe comparativo.
CONCLUSIÓN:
- Imagen nodular de naturaleza a determinar en la mama izquierda.
- BI-RADS ® 0 (según la ACR).
RECOMENDACIONES:
- Se sugiere ecografía mamaria para posterior recategorización.